Edad: 66 años
Motivo del estudio: Primer control mamográfico
Historia familiar: Prima(s)
Terapia hormonal: No
Última menstruación: hace 16 años
Número de hijos: 4

MAMOGRAFÍA DIGITALIZADA BILATERAL CRÁNEO-CAUDAL Y MEDIO LATERAL OBLÍCUAS
No se observan alteraciones cutáneas ni del pezón.
Las mamas están compuestas por tejido adiposo casi en su totalidad (ACR tipo a).
No se logra apreciar nódulos, asimetrías ni distorsión de la arquitectura parenquimatosa.
Se evidencian calcificaciones vasculares incipientes en ambas mamas y calcificaciones anulares, difusas en la mama derecha y aisladas en la mama izquierda.
No se visualizan calcificaciones sospechosas de malignidad.
Imágenes nodulares con caracteres ganglionares en ambas regiones pectoaxilares.
No se cuenta con estudios previos para informe comparativo.
CONCLUSIÓN Y VALORACIÓN:
- Calcificaciones con caracteres benignos en ambas mamas.
- BI-RADS ® 2 (según la ACR).
RECOMENDACIONES:
- Se sugiere control mamográfico anual.